Edad: 74 años
Indicación: Control
Historia familiar: Tía(s)
Terapia hormonal: No
Última menstruación: hace 23 años
Hijos: 2

MAMOGRAFÍA DIGITALIZADA BILATERAL CRÁNEO-CAUDAL Y MEDIO LATERAL OBLÍCUAS
No se observan alteraciones cutáneas ni del pezón.
Las mamas están compuestas por sectores dispersos de densidad fibroglandular (tipo b).
En el CII, plano posterior de la mama izquierda, se visualiza una imagen nodular ovalada, isodensa, circunscrita, de 7 mm de diámetro mayor, sin cambios con respecto a mamografía anterior.
No se observan calcificaciones sospechosas.
Se evidencian calcificaciones vasculares incipientes y puntiformes aisladas en ambas mamas.
Imágenes nodulares con caracteres ganglionares en ambas regiones pectoaxilares.
Región pectoaxilar izquierda ligeramente prominente, a expensas de tejido adiposo.
CONCLUSIÓN:
-  Calcificaciones con caracteres benignos en ambas mamas.
- Imagen nodular en mama izquierda, la cual, según ecografía mamaria previa, correspondería a formación quística simple.
- Bi-rads 2 (según la ACR).
RECOMENDACIONES:
- Se sugiere control anual.